Edad: 55 años
Motivo del estudio: Control
Antecedentes familiares: Abuela(s)
Tratamiento hormonal: No
FUM: hace 12 años
Hijos: 1
MAMOGRAFÍA DIGITALIZADA BILATERAL CRÁNEO-CAUDAL Y MEDIO LATERAL OBLÍCUAS
No se observan alteraciones cutáneas ni del pezón.
Las mamas son muy densas, lo que disminuye la sensibilidad mamográfica (ACR tipo d).
En ambas mamas impresionan varias opacidades nodulares ovaladas, isodensas y de márgenes oscurecidos, que miden entre 4 y 8 mm de diámetro mayor, ya visualizadas en mamografía anterior.
No se observan calcificaciones sospechosas de malignidad.
Se evidencian calcificaciones redondeadas aisladas en ambas mamas.
Imágenes nodulares con caracteres ganglionares, en ambas regiones pectoaxilares.
CONCLUSIÓN:
- Mamas densas.
- Calcificaciones con caracteres benignos en ambas mamas.
- Opacidades nodulares en ambas mamas, las cuales, según ecografía mamaria anterior, corresponderían a quistes simples. BI-RADS ® 2 (según la ACR).
RECOMENDACIONES:
- Se sugiere correlación con ecografía mamaria actualizada y control mamográfico anual.